Edad: 54 años
Motivo: Control
Historia familiar: No
Terapia hormonal: No
Última menstruación: hace 10 meses
Hijos: 1

MAMOGRAFÍA DIGITALIZADA BILATERAL CRÁNEO-CAUDAL Y MEDIO LATERAL OBLÍCUAS
NO SE OBSERVAN ALTERACIONES CUTÁNEAS NI DEL PEZÓN.
LAS MAMAS ESTÁN COMPUESTAS POR TEJIDO ADIPOSO CASI EN SU TOTALIDAD, OBSERVÁNDOSE RESTOS DE TEJIDO GLANDULAR EN AMBAS REGIONES RETROAREOLARES (MAMAS TIPO A).
NO SE OBSERVAN CALCIFICACIONES SOSPECHOSAS.
SE EVIDENCIAN CALCIFICACIONES REDONDEADAS AISLADAS EN AMBAS MAMAS.
LAS REGIONES PECTOAXILARES ABARCADAS SE PRESENTAN LIBRES.
CONCLUSIÓN:
- CALCIFICACIONES CON CARACTERES BENIGNOS EN AMBAS MAMAS.
- BI-RADS 2 (Según la ACR).
RECOMENDACIONES:
- SE SUGIERE CONTROL MAMOGRÁFICO ANUAL.